Edad: 61 años
Indicación: Control
Antecedentes familiares: No
Tratamiento hormonal: No
Última menstruación: hace 12 años
Hijos: 6

MAMOGRAFÍA DIGITAL BILATERAL CRÁNEO-CAUDAL Y MEDIO LATERAL OBLÍCUAS
NO SE OBSERVAN ALTERACIONES CUTÁNEAS NI DEL MAMELÓN.
LAS MAMAS ESTÁN COMPUESTAS POR SECTORES DISPERSOS DE DENSIDAD FIBROGLANDULAR (MAMAS TIPO B).
NO SE OBSERVAN CALCIFICACIONES SOSPECHOSAS.
SE VISUALIZAN CALCIFICACIONES PUNTIFORMES AISLADAS EN AMBAS MAMAS.
IMÁGENES NODULARES CON CARACTERES GANGLIONARES, EN LA REGIÓN PECTOAXILAR DERECHA.
CONCLUSIÓN:
- CALCIFICACIONES CON CARACTERES BENIGNOS EN AMBAS MAMAS.
- BI-RADS 2 (Según la ACR).
RECOMENDACIONES:
- SE SUGIERE CONTROL MAMOGRÁFICO ANUAL.